Edad: 46 años
Motivo del estudio: Control
Antecedentes familiares: Tía(s)
Tratamiento hormonal: No
FUM: hace 2 años
Número de hijos: 4

MAMOGRAFÍA DIGITALIZADA BILATERAL CRÁNEO-CAUDAL Y MEDIO LATERAL OBLÍCUAS
No se observan alteraciones cutáneas ni del pezón.
Las mamas están compuestas por tejido adiposo casi en su totalidad (ACR tipo a).
Se evidencian calcificaciones vasculares incipientes en la mama izquierda y puntiformes aisladas en ambas mamas.
No se observan calcificaciones sospechosas de malignidad.
Imagen nodular visualizados parcialmente, con carácter ganglionar, en la región pectoaxilar derecha.
En estudio actual no logramos delimitar opacidad nodular en mama derecha ni área de asimetría en mama izquierda, descritos en mamografía anterior.
CONCLUSIÓN Y VALORACIÓN:
- Calcificaciones con caracteres benignos en ambas mamas.
- BI-RADS ® 2 (según la ACR).
RECOMENDACIONES:
- Se sugiere correlación con ecografía mamaria y control mamográfico anual.